Edad: 46 años
Motivo: Prótesis mamaria bilateral - Control
Antecedentes familiares: Tía(s)
Tratamiento hormonal: No
FUM: este mes
Número de hijos: 3

MAMOGRAFÍA DIGITAL BILATERAL CRÁNEO-CAUDAL Y MEDIO LATERAL OBLÍCUAS Y TÉCNICA DE EKLUND EN INCIDENCIA CC
Mamas con prótesis de ubicación retroglandular.
Las mamas se presentan heterogéneamente densas, que podrían ocultar algunos nódulos pequeños (mamas tipo c).
Los implantes se presentan íntegros, sin deformaciones ni desplazamientos
No se evidencian calcificaciones sospechosas.
Se visualizan calcificaciones redondeadas difusas en ambas mamas.
Imágenes nodulares con caracteres ganglionares en la región pectoaxilar derecha.
Sin cambios significativos con respecto a mamografía anterior.
Ecografía mamaria previa informa estudio sin particularidades.
CONCLUSIÓN:
-   Mamas con prótesis.
-   Mamas con áreas densas.
-   Calcificaciones con caracteres benignos en ambas mamas.
-   Bi-rads 2 (según la ACR).
RECOMENDACIONES:
- Se sugiere correlación con ecografía mamaria actualizada y control anual.